Edad: 72 años
Indicación: Control
Antecedentes familiares: No
Tratamiento hormonal: No
Última menstruación: hace 21 años
Número de hijos: 7
MAMOGRAFÍA DIGITALIZADA BILATERAL CRÁNEO-CAUDAL Y MEDIO LATERAL OBLÍCUAS
Las mamas están compuestas por sectores dispersos de densidad fibroglandular (ACR tipo b).
En la incidencia MLO, región superior de la mama derecha, impresiona un área de distorsión de la arquitectura parenquimatosa, asociada a retracción y engrosamiento cutáneo, a correlacionar con antecedente quirúrgico de la paciente.
No se visualizan calcificaciones sospechosas de malignidad.
Se evidencian calcificaciones vasculares en ambas mamas.
Imágenes nodulares con caracteres ganglionares, en la región pectoaxilar izquierda.
No se cuenta con estudios anteriores para informe comparativo.
CONCLUSIÓN Y VALORACIÓN:
- Área de distorsión parenquimatosa en mama derecha, a correlacionar con antecedente de la paciente.
- Calcificaciones con caracteres benignos en ambas mamas.
- BI-RADS ® 2 (según la ACR).
RECOMENDACIONES:
- Se sugiere correlación con estudios anteriores y antecedentes clínicos-quirúrgicos.